Edad: 56 años
Indicación: Control
Antecedentes familiares: Tía(s)
Tratamiento hormonal: No
Última menstruación: hace 13 años
Número de hijos: 0

MAMOGRAFÍA DIGITAL BILATERAL CRÁNEO-CAUDAL Y MEDIO LATERAL OBLÍCUAS
NO SE OBSERVAN ALTERACIONES CUTÁNEAS NI DEL PEZÓN.
LAS MAMAS SE PRESENTAN HETEROGÉNEAMENTE DENSAS QUE PODRÍA OCULTAR ALGUNOS NÓDULOS PEQUEÑOS (MAMAS TIPO C).
EN LA REGIÓN RETROAREOLAR DE LA MAMA IZQUIERDA, IMPRESIONA UNA OPACIDAD NODULAR OVALADA, ISODENSA Y DE MÁRGENES OSCURECIDOS, QUE MIDE 9 MM DE DIÁMETRO MAYOR. OTRA IMAGEN DE SIMILARES CARACTERÍSTICAS SE VISUALIZA EN LA UNIÓN DE CUADRANTES EXTERNOS, PLANO MEDIO DE LA MAMA DERECHA, DE 6 MM DE DIÁMETRO MAYOR.
NO SE OBSERVAN CALCIFICACIONES SOSPECHOSAS.
SE VISUALIZAN CALCIFICACIONES REDONDEADAS AISLADAS EN AMBAS MAMAS.
IMÁGENES NODULARES CON CARACTERES GANGLIONARES EN LA REGIÓN PECTOAXILAR IZQUIRDA.
SIN CAMBIOS SIGNIFICATIVOS CON RESPECTO A MAMOGRAFÍAS ANTERIORES.
CONCLUSIÓN:
- MAMAS CON ÁREAS DENSAS.
- IMÁGENES NODULARES DE NATURALEZA A DETERMINAR EN AMBAS MAMAS.
- CALCIFICACIONES CON CARACTERES BENIGNOS EN AMBAS MAMAS.
ECOGRAFÍA MAMARIA PREVIA INFORMA IMAGEN QUÍSTICA EN MAMA IZQUIERDA.
- BI-RADS 2 (Según la ACR).
RECOMENDACIONES:
- SE SUGIERE CORRELACIÓN CON ECOGRAFÍA MAMARIA ACTUALIZADA Y CONTROL MAMOGRÁFICO ANUAL.